EDAD: 64 años
INDICACIÓN: Control
HISTORIA FAMILIAR: No
TRATAMIENTO HORMONAL: No
ÚLTIMA MENSTRUACIÓN: hace 12 años
NÚMERO DE HIJOS: 0

MAMOGRAFÍA DIGITALIZADA BILATERAL CRÁNEO-CAUDAL Y MEDIO LATERAL OBLÍCUAS
No se observan alteraciones cutáneas ni del pezón.
Las mamas se presentan heterogéneamente densas en ambas regiones retroareolares, lo que podría ocultar algunos nódulos pequeños, el resto de las dos mamas se compone principalmente de tejido adiposo (ACR tipo c).
En el CSE, plano anterior-medio de la mama derecha, impresiona un área de asimetría focal, sin cambios significativos con respecto a mamografías anteriores, y en el CSE, plano posterior, se visualizan tres pequeñas imágenes nodulares redondeadas, isodensas, circunscritas, de 2, 3 y 4 mm de diámetro, con caracteres de ganglios linfáticos intramamarios.
En ambas mamas se observan algunas opacidades nodulares ovaladas, isodensas y de márgenes oscurecidos, que miden entre 4 y 6 mm de diámetro mayor, no delimitadas en mamografías anteriores.
Se evidencian calcificaciones vasculares incipientes y puntiformes aisladas en ambas mamas.
No se visualizan calcificaciones sospechosas de malignidad.
Imágenes nodulares con caracteres ganglionares, en ambas regiones pectoaxilares.
IMPRESIÓN DIAGNÓSTICA Y VALORACIÓN:
- Mamas con áreas densas.
- Área de asimetría focal en mama derecha.
- Imágenes nodulares con caracteres de GLI en la mama derecha.
- Opacidades nodulares, de naturaleza a determinar, en ambas mamas.
- Calcificaciones con caracteres benignos en ambas mamas.
- BI-RADS ® 0 (según la ACR). Requerirá de estudio complementario.
RECOMENDACIONES:
- Se sugiere correlación con ecografía mamaria para posterior recategorización.